Edad: 79 años
Motivo del estudio: Reducción mamaria bilateral
Historia familiar: No
Terapia hormonal: T4
FUM: hace 35 años
Hijos: 3
MAMOGRAFÍA DIGITALIZADA BILATERAL CRÁNEO-CAUDAL Y MEDIO LATERAL OBLÍCUAS
No se observan alteraciones cutáneas ni del pezón.
Las mamas están compuestas por sectores dispersos de densidad fibroglandular (ACR tipo b).
En la unión de cuadrantes externos, plano medio de la mama derecha, impresiona un área de asimetría focal, ya visualizada en mamografía anterior y la cual no presenta cambios significativos, por lo que podría corresponder a una superposición estromal.
No se observan calcificaciones sospechosas de malignidad.
Se evidencian calcificaciones vasculares y redondeadas aisladas en ambas mamas.
Imágenes nodulares con caracteres ganglionares en ambas regiones pectoaxilares.
CONCLUSIÓN Y VALORACIÓN:
- Área de asimetría focal en mama derecha, estable.
- Calcificaciones con caracteres benignos en ambas mamas.
- BI-RADS ® 2 (según la ACR).
RECOMENDACIONES:
- Se sugiere controles según criterio del médico tratante.